Edad: 47 años
Motivo: Control
Historia familiar: Madre
Terapia hormonal: No
FUM: el mes pasado
Hijos: 2
MAMOGRAFÍA DIGITALIZADA BILATERAL CRÁNEO-CAUDAL Y MEDIO LATERAL OBLÍCUAS
No se observan alteraciones cutáneas ni del pezón.
Las mamas se presentan heterogéneamente densas que podría ocultar algunos nódulos pequeños (ACR tipo c).
No se visualizan calcificaciones sospechosas de malignidad.
Se evidencia una calcificación anular aislada en la mama derecha.
Imágenes nodulares con caracteres ganglionares en ambas regiones pectoaxilares.
No se cuenta con estudios previos para informe comparativo.
CONCLUSIÓN Y VALORACIÓN:
- Mamas con áreas densas.
- Calcificación con carácter benigno en la mama derecha.
- BI-RADS ® 2 (según la ACR).
RECOMENDACIONES:
- Se sugiere correlación con ecografía mamaria debido al patrón mamográfico.